Edad: 70 años
Indicación: Reducción mamaria bilateral
Historia familiar: No
Terapia hormonal: No
FUM: hace 20 años
Hijos: 5
MAMOGRAFÍA DIGITALIZADA BILATERAL CRÁNEO-CAUDAL Y MEDIO LATERAL OBLÍCUAS
Las mamas están compuestas por tejido adiposo casi en su totalidad (mamas tipo a).
En ambas mamas impresionan algunas áreas de distorsión de la arquitectura parenquimatosa, asociada a retracción cutánea, a correlacionar con antecedente quirúrgico de la paciente.
No se observan calcificaciones sospechosas.
Se evidencian calcificaciones vasculares incipientes y redondeadas aisladas en ambas mamas.
Imágenes nodulares visualizados parcialmente, con caracteres ganglionares, en ambas regiones pectoaxilares.
Sin cambios significativos con respecto a mamografías anteriores.
CONCLUSIÓN:
- Áreas de distorsión parenquimatosa en ambas mamas, en probable relación a cambios posquirúrgicos.
- Calcificaciones con caracteres benignos en ambas mamas.
- Bi-rads 2 (según la ACR).
RECOMENDACIONES:
- Se sugiere control mamográfico anual.